Edad: 58 años
Indicación: Control
Antecedentes familiares: No
Terapia hormonal: No
FUM: hace 12 años
Número de hijos: 3

MAMOGRAFÍA DIGITALIZADA BILATERAL CRÁNEO-CAUDAL Y MEDIO LATERAL OBLÍCUAS
No se observan alteraciones cutáneas ni del pezón.
Las mamas están compuestas por sectores dispersos de densidad fibroglandular (ACR tipo b).
En la incidencia CC, región interna, plano posterior de la mama izquierda, impresiona un área de asimetría, de aspecto nodular, descrita como imagen nodular en mamografía anterior.
En el CSE, plano posterior también de la mama izquierda, se visualiza una imagen nodular ovalada, isodensa, circunscrita, de 6 mm de diámetro mayor, con caracteres de ganglio linfático intramamario.
No se observan calcificaciones sospechosas de malignidad.
Se evidencian calcificaciones puntiformes aisladas en ambas mamas.
Imágenes nodulares con caracteres ganglionares en ambas regiones pectoaxilares.
CONCLUSIÓN Y VALORACIÓN:
- Asimetría nodular en mama izquierda.
- Imagen nodular con carácter de GLI en la mama izquierda.
- Calcificaciones con caracteres benignos en ambas mamas.
- BI-RADS ® 0 (según la ACR). Requerirá de imágenes adicionales.
RECOMENDACIONES:
- Se sugiere correlación con ecografía mamaria para posterior recategorización.